Edad: 50 años
Indicación: Control
Antecedentes familiares: No
Terapia hormonal: No
FUM: este mes
Número de hijos: 2

MAMOGRAFÍA DIGITAL BILATERAL CRÁNEO-CAUDAL Y MEDIO LATERAL OBLÍCUAS
NO SE OBSERVAN ALTERACIONES CUTÁNEAS NI DEL MAMELÓN.
LAS MAMAS SE PRESENTAN HETEROGÉNEAMENTE DENSAS QUE PODRÍA OCULTAR ALGUNOS NÓDULOS PEQUEÑOS, OBSERVÁNDOSE MAYOR CONFLUENCIA ESTROMAL EN AMBOS CUADRANTES SUPEROEXTERNOS (MAMAS TIPO C).
NO SE OBSERVAN CALCIFICACIONES SOSPECHOSAS.
SE VISUALIZAN CALCIFICACIONES PUNTIFORMES AISLADAS EN AMBAS MAMAS Y UNA REDONDEADA EN LA MAMA IZQUIERDA.
EN AMBAS REGIONES PECTOAXILARES IMPRESIONA ESTROMA MAMARIO ESCASO COMPATIBLE CON MAMA SUPERNUMERARIA TIPO IV (CLASIFICACIÓN DE KAJAVA).
IMÁGENES NODULARES CON CARACTERES GANGLIONARES EN AMBAS REGIONES PECTOAXILARES.
CONCLUSIÓN:
- MAMAS CON ÁREAS DENSAS.
- CALCIFICACIONES CON CARACTERES BENIGNOS EN AMBAS MAMAS.
- IMAGEN SUGERENTE DE MAMA AXILAR BILATERAL.
- BI-RADS 2 (Según la ACR).
RECOMENDACIONES:
- SE SUGIERE ECOGRAFÍA MAMARIA DEBIDO AL PATRÓN MAMOGRÁFICO.